Edad: 63 años
Indicación: Mastectomía derecha por Cancer – Control
Antecedentes familiares: Hermana(s)
Terapia hormonal: Si
Última menstruación: hace 18 años
Hijos: 3

MAMOGRAFÍA DIGITAL IZQUIERDA CRÁNEO-CAUDAL, MEDIO LATERAL OBLÍCUA Y LATERAL ESTRICTA
NO SE OBSERVAN ALTERACIONES CUTÁNEAS NI DEL MAMELÓN.-
LA MAMA ESTÁ COMPUESTA POR SECTORES DISPERSOS DE DENSIDAD FIBROGLANDULAR (MAMA TIPO B).-
NO SE OBSERVAN CALCIFICACIONES SOSPECHOSAS.-
SE VISUALIZAN CALCIFICACIONES PUNTIFORMES DIFUSAS.-
IMÁGENES NODULARES CON CARACTERES GANGLIONARES EN REGIÓN PECTOAXILAR.-
CONCLUSIÓN:
- CALCIFICACIONES CON CARACTERES BENIGNOS.-
- BI-RADS 2 (Según la ACR).
RECOMENDACIONES:
- SUGERIMOS CORRELACIÓN CON ECOGRAFÍA MAMARIA Y CONTROL ANUAL.-